Edad: 41 años
Motivo del estudio: Control
Antecedentes familiares: No
Tratamiento hormonal: No
FUM: el mes pasado
Hijos: 2
MAMOGRAFÍA DIGITALIZADA BILATERAL CRÁNEO-CAUDAL Y MEDIO LATERAL OBLÍCUAS
No se observan alteraciones cutáneas ni del pezón.
Las mamas se presentan heterogéneamente densas que podría ocultar algunos nódulos pequeños (ACR tipo c).
En ambas mamas impresionan algunas áreas de asimetrías, de aspecto nodular, no descritas en mamografía anterior, y las cuales requerirán de evaluación complementaria.
No se visualizan calcificaciones sospechosas de malignidad.
Imágenes nodulares con caracteres ganglionares en ambas regiones pectoaxilares.
CONCLUSIÓN Y VALORACIÓN:
- Mamas con áreas densas.
- Asimetrías nodulares en ambas mamas.
- BI-RADS ® 0 (según la ACR). Requerirá de estudio complementario.
RECOMENDACIONES:
- Se sugiere ecografía mamaria para posterior recategorización.